Edad: 51 años
Motivo del estudio: Control
Antecedentes familiares: Tía(s)
Terapia hormonal: No
FUM: el mes pasado
Hijos: 2
MAMOGRAFÍA DIGITAL BILATERAL CRÁNEO-CAUDAL Y MEDIO LATERAL OBLÍCUAS
NO SE OBSERVAN ALTERACIONES CUTÁNEAS NI DEL MAMELÓN.-
LAS MAMAS SE PRESENTAN HETEROGÉNEAMENTE DENSAS QUE PODRÍA OCULTAR ALGUNOS NÓDULOS PEQUEÑOS (MAMAS TIPO C).-
NO SE OBSERVAN  CALCIFICACIONES SOSPECHOSAS.-
IMÁGENES NODULARES CON CARACTERES GANGLIONARES DE ASPECTO HABITUAL EN AMBAS REGIONES PECTOAXILARES.-
SIN CAMBIOS SIGNIFICATIVOS CON RESPECTO A MAMOGRAFÍAS ANTERIORES REALIZADAS EN EL 2016 Y 2018.-
CONCLUSIÓN:
- MAMAS CON ÁREAS DENSAS.-
- BI-RADS 1 (Según la ACR).-
RECOMENDACIONES:
- SE SUGIERE CORRELACIÓN CON ECOGRAFÍA MAMARIA DEBIDO AL PATRÓN MAMOGRÁFICO.-